EDAD: 54 años
MOTIVO DEL ESTUDIO: Control
ANTECEDENTES FAMILIARES: No
TRATAMIENTO HORMONAL: No
FUM: hace 5 meses
HIJOS: 3
MAMOGRAFÍA DIGITALIZADA BILATERAL CRÁNEO-CAUDAL Y MEDIO LATERAL OBLÍCUAS
No se observan alteraciones cutáneas ni del pezón.
Las mamas se presentan heterogéneamente densas que podría ocultar algunos nódulos pequeños (ACR tipo c).
En el CSE, plano posterior de la mama derecha, impresiona una opacidad nodular ovalada, isodensa y de margen oscurecido, de 11 mm de diámetro mayor.
Se evidencian calcificaciones puntiformes aisladas en ambas mamas.
No se visualizan calcificaciones sospechosas de malignidad.
Imagen nodular con carácter ganglionar, en la región pectoaxilar izquierda.
No se cuenta con estudios previos para informe comparativo.
CONCLUSIÓN Y VALORACIÓN:
- Mamas con áreas densas.
- Opacidad nodular de naturaleza a determinar en la mama derecha.
- Calcificaciones con caracteres benignos en ambas mamas.
- BI-RADS ® 0 (según la ACR). Requerirá de estudio complementario.
RECOMENDACIONES:
- Se sugiere correlación con ecografía mamaria para posterior recategorización.